Edad: 71 años
Motivo: Formación de aspecto nodular en mama izquierda
Antecedentes familiares: No
Terapia hormonal: T4
FUM: hace 26 años
Hijos: 7

MAMOGRAFÍA DIGITALIZADA BILATERAL CRÁNEO-CAUDAL Y MEDIO LATERAL OBLÍCUAS
Las mamas están compuestas por tejido adiposo casi en su totalidad (mamas tipo a).
Impresiona pezón umbilicado bilateral.
En la unión de cuadrantes superiores, plano posterior de la mama izquierda, se visualiza una imagen nodular redondeada, hiperdensa, circunscrita, de 25 mm de diámetro, la cual impresiona de partes blandas, por lo que requerirá de evaluación ecográfica complementaria.
No se observan calcificaciones sospechosas.
Se evidencian calcificaciones vasculares y ductales en ambas mamas.
Imágenes nodulares visualizados parcialmente, con caracteres ganglionares, en ambas regiones pectoaxilares.
CONCLUSIÓN:
- Bi-rads 0 (según la ACR). Requerirá de estudio complementario.
RECOMENDACIONES:
- Se sugiere ecografía mamaria para posterior recategorización.